EDAD: 42 años
INDICACIÓN: Control
ANTECEDENTES FAMILIARES: No
TERAPIA HORMONAL: No
FUM: este mes
NÚMERO DE HIJOS: 3

MAMOGRAFÍA DIGITAL BILATERAL CRÁNEO-CAUDAL Y MEDIO LATERAL OBLÍCUAS
No se observan alteraciones cutáneas ni del pezón.
Las mamas se presentan heterogéneamente densas que podrían ocultar algunos nódulos pequeños (mamas tipo c).
En ambas mamas se visualizan algunas opacidades nodulares ovaladas, isodensas y de márgenes oscurecidos, que miden entre 4 y 7 mm de diámetro mayor, sin cambios con respecto a mamografía anterior.
En la incidencia MLO, región superior, plano posterior de la mama izquierda, impresiona un área de asimetría, la cual podría corresponder a una superposición estromal.
No se observan calcificaciones sospechosas.
Se evidencian calcificaciones redondeadas aisladas en ambas mamas.
Imágenes nodulares con caracteres ganglionares en ambas regiones pectoaxilares.
CONCLUSIÓN:
- Mamas con áreas densas.
- Área de asimetría en mama izquierda, sin traducción ecográfica.
- Calcificaciones con caracteres benignos en ambas mamas.
- Opacidades nodulares en ambas mamas, las cuales según última ecografía mamaria con que contamos, corresponderían a formaciones quísticas.  Bi-rads 2 (según la ACR).
RECOMENDACIONES:
- Se sugiere correlación con ecografía mamaria actualizada y controles según criterio del médico tratante.